EDAD: 43 años
INDICACIÓN: Control
HISTORIA FAMILIAR: Abuela(s)
TERAPIA HORMONAL: ACI
ÚLTIMA MENSTRUACIÓN: hace más de 1 año
HIJOS: 2

MAMOGRAFÍA DIGITALIZADA BILATERAL CRÁNEO-CAUDAL Y MEDIO LATERAL OBLÍCUAS
No se observan alteraciones cutáneas ni del pezón.
Las mamas se presentan heterogéneamente densas y con patrón micronodular pequeños (ACR tipo c).
Se evidencian calcificaciones redondeadas y puntiformes aisladas en ambas mamas.
No se visualizan calcificaciones sospechosas de malignidad.
Las regiones pectoaxilares abarcadas se presentan libres.
No se cuenta con estudios previos para informe comparativo.
CONCLUSIÓN Y VALORACIÓN:
- Mamas con áreas densas y patrón micronodular.
- Calcificaciones con caracteres benignos en ambas mamas.
- BI-RADS ® 2 (según la ACR).
RECOMENDACIONES:
- Se sugiere correlación con ecografía mamaria debido al patrón mamográfico.